Edad: 42 años
Indicación: Primer control mamográfico
Historia familiar: No
Terapia hormonal: ACO
Última menstruación: este mes
Número de hijos: 2
MAMOGRAFÍA DIGITALIZADA BILATERAL CRÁNEO-CAUDAL Y MEDIO LATERAL OBLÍCUAS
NO SE OBSERVAN ALTERACIONES CUTÁNEAS NI DEL PEZÓN.
LAS MAMAS ESTÁN COMPUESTAS POR SECTORES DISPERSOS DE DENSIDAD FIBROGLANDULAR (MAMAS TIPO B).
EN EL CSE, PLANO MEDIO DE LA MAMA DERECHA, SE VISUALIZA UNA PEQUEÑA IMAGEN NODULAR OVALADA, ISODENSA, CIRCUNSCRITA, DE 5 MM DE DIÁMETRO MAYOR, CON CARACTERES DE GANGLIO LINFÁTICO INTRAMAMARIA.
NO SE OBSERVAN CALCIFICACIONES SOSPECHOSAS.
IMAGEN NODULAR VISUALIZADO PARCIALMENTE, CON CARÁCTER GANGLIONAR, EN LA REGIÓN PECTOAXILAR IZQUIERDA.
CONCLUSIÓN:
- IMAGEN NODULAR CON CARÁCTER DE GLI EN LA MAMA DERECHA.
- BI-RADS 2 (Según la ACR).
RECOMENDACIONES:
- SE SUGIERE CORRELACIÓN CON ECOGRAFÍA MAMARIA Y CONTROL MAMOGRÁFICO ANUAL.